EDAD: 70 años
MOTIVO DEL ESTUDIO: Paciente refiere cirugía de mama derecha hace 6 años
ANTECEDENTES FAMILIARES: No
TRATAMIENTO HORMONAL: No
ÚLTIMA MENSTRUACIÓN: hace 32 años
NÚMERO DE HIJOS: 13
MAMOGRAFÍA DIGITALIZADA BILATERAL CRÁNEO-CAUDAL Y MEDIO LATERAL OBLÍCUAS
No se observan alteraciones cutáneas ni del pezón.
Las mamas están compuestas por tejido adiposo casi en su totalidad (mamas tipo a).
En el CSE, plano posterior de la mama derecha, se visualiza una imagen nodular irregular, hiperdensa y de márgenes espiculados, de 15 mm de diámetro, la cual, según ecografía mamaria previa, correspondería a nódulo heterogéneo.
Se evidencian calcificaciones vasculares incipientes en ambas mamas y una calcificación anular en la mama izquierda.
Imágenes nodulares con caracteres ganglionares en ambas regiones pectoaxilares, algunos parcialmente visualizados.
CONCLUSIÓN:
- Imagen nodular sospechosa en mama derecha.
- BI-RADS ® 4C (según la ACR).
RECOMENDACIONES:
- Se sugiere caracterización histológica de la lesión.